Edad: 60 años
Motivo del estudio: Primer control mamográfico
Historia familiar: No
Terapia hormonal: No
FUM: hace 12 años
Hijos: 9

MAMOGRAFÍA DIGITAL BILATERAL CRÁNEO-CAUDAL Y MEDIO LATERAL OBLÍCUAS
NO SE OBSERVAN ALTERACIONES CUTÁNEAS.
LAS MAMAS ESTÁN COMPUESTAS POR TEJIDO ADIPOSO CASI EN SU TOTALIDAD (TIPO A).
NO SE OBSERVAN CALCIFICACIONES SOSPECHOSAS.
SE EVIDENCIAN CALCIFICACIONES PUNTIFORMES AISLADAS EN AMBAS MAMAS.
IMÁGENES NODULARES CON CARACTERES GANGLIONARES, EN AMBAS REGIONES PECTOAXILARES.
AMBAS REGIONES PECTOAXILARES LIGERAMENTE PROMINENTES A EXPENSAS DE TEJIDO ADIPOSO.
CONCLUSIÓN:
- CALCIFICACIONES CON CARACTERES BENIGNOS EN AMBAS MAMAS.
- BI-RADS 2 (Según la ACR).
RECOMENDACIONES:
- SE SUGIERE CONTROL MAMOGRÁFICO ANUAL.